EDAD: 50 años
INDICACIÓN: Mastectomía derecha por Cancer
HISTORIA FAMILIAR: Abuela(s)
TERAPIA HORMONAL: No
ÚLTIMA MENSTRUACIÓN: hace 4 años
HIJOS: 2
MAMOGRAFÍA DIGITALIZADA IZQUIERDA CRÁNEO-CAUDAL, MEDIO LATERAL OBLÍCUA Y LATERAL ESTRICTA
NO SE OBSERVAN ALTERACIONES CUTÁNEAS NI DEL PEZÓN.
LA MAMA ESTÁ COMPUESTA POR SECTORES DISPERSOS DE DENSIDAD FIBROGLANDULAR (MAMA TIPO B).
NO SE OBSERVAN CALCIFICACIONES SOSPECHOSAS.
SE VISUALIZAN CALCIFICACIONES REDONDEADAS DIFUSAS.
LA REGIÓN PECTOAXILAR ABARCADA SE PRESENTA LIBRE.
CONCLUSIÓN:
- CALCIFICACIONES CON CARACTERES BENIGNOS.
- BI-RADS 2 (Según la ACR).
RECOMENDACIONES:
- SUGERIMOS CORRELACIÓN CON ESTUDIOS ANTERIORES Y CONTROL MAMOGRÁFICO ANUAL.